Edad: 71 años
Motivo: Control
Historia familiar: No
Tratamiento hormonal: No
Última menstruación: hace 15 años
Número de hijos: 4

MAMOGRAFÍA DIGITALIZADA BILATERAL CRÁNEO-CAUDAL Y MEDIO LATERAL OBLÍCUAS
No se observan alteraciones cutáneas ni del pezón.
Las mamas están compuestas por sectores dispersos de densidad fibroglandular (ACR tipo b).
En la región retroareolar de la mama derecha, se visualiza una imagen nodular ovalada, isodensa, circunscrita, de 8 mm de diámetro mayor. Otra imagen de similares características, se observa en la unión de cuadrantes internos, plano anterior de la mama izquierda, y mide 10 mm de diámetro mayor.
Se evidencian calcificaciones vasculares y anulares en ambas mamas y algunas lineales gruesas, con caracteres de calcificaciones ductales, en la mama derecha.
No se visualizan calcificaciones sospechosas de malignidad.
Imagen nodular con carácter ganglionar en la región pectoaxilar izquierda.
No se cuenta con estudios anteriores para informe comparativo.
CONCLUSIÓN Y VALORACIÓN:
- Imágenes nodulares, de naturaleza a determinar, en ambas mamas.
- Calcificaciones con caracteres benignos en ambas mamas.
- BI-RADS ® 0 (según la ACR). Requerirá de estudio complementario.
RECOMENDACIONES:
- Se sugiere correlación con ecografía mamaria para posterior recategorización.